Edad: 47 años
Motivo: Control
Antecedentes familiares: No
Tratamiento hormonal: No
FUM: el mes pasado
Hijos: 3

MAMOGRAFÍA DIGITALIZADA BILATERAL CRÁNEO-CAUDAL Y MEDIO LATERAL OBLÍCUAS
No se observan alteraciones cutáneas ni del pezón.
Las mamas se presentan heterogéneamente densas que podría ocultar algunos nódulos pequeños (ACR tipo c).
Se evidencian calcificaciones puntiformes aisladas en ambas mamas.
No se visualizan calcificaciones sospechosas de malignidad.
Imágenes nodulares con caracteres ganglionares en ambas regiones pectoaxilares.
Sin cambios significativos con respecto a mamografía anterior.
CONCLUSIÓN Y VALORACIÓN:
- Mamas con áreas densas.
- Calcificaciones con caracteres benignos en ambas mamas.
- BI-RADS ® 2 (según la ACR).
RECOMENDACIONES:
- Se sugiere correlación con ecografía mamaria debido al patrón mamográfico y control mamográfico anual.